Edad: 42 años
Motivo: Control
Antecedentes familiares: No
Tratamiento hormonal: ACO
Última menstruación: este mes
Número de hijos: 1

MAMOGRAFÍA DIGITALIZADA BILATERAL CRÁNEO-CAUDAL Y MEDIO LATERAL OBLÍCUAS
No se observan alteraciones cutáneas ni del pezón.
Las mamas son muy densas, lo que disminuye la sensibilidad mamográfica (tipo d).
No se observan calcificaciones sospechosas.
Imágenes nodulares con caracteres ganglionares, en ambas regiones pectoaxilares.
CONCLUSIÓN:
- Mamas densas.
- Bi-rads 1 (según la ACR).
RECOMENDACIONES:
- Se sugiere ecografía mamaria debido al patrón mamográfico.